Edad: 51 años
Motivo del estudio: Control
Historia familiar: No
Tratamiento hormonal: No
FUM: hace más de 1 año
Número de hijos: 3

MAMOGRAFÍA DIGITALIZADA BILATERAL CRÁNEO-CAUDAL Y MEDIO LATERAL OBLÍCUAS
No se observan alteraciones cutáneas ni del pezón.
Las mamas están compuestas por sectores dispersos de densidad fibroglandular (ACR tipo b).
En el CSE, plano medio de la mama derecha, impresiona un área de asimetría focal, la cual podría corresponder a una superposición estromal y requerirá de evaluación complementaria.
No se observan calcificaciones sospechosas.
Se evidencian calcificaciones puntiformes aisladas en ambas mamas.
Imágenes nodulares con caracteres ganglionares, en ambas regiones pectoaxilares.
CONCLUSIÓN:
- Área de asimetría focal en la mama derecha.
- Calcificaciones con caracteres benignos en ambas mamas.
- BI-RADS ® 0 (según la ACR).
RECOMENDACIONES:
- Se sugiere ecografía mamaria para posterior recategorización.